Edad: 56 años
Motivo: Mamas con prótesis
Historia familiar: No
Terapia hormonal: No
Última menstruación: hace 17 años
Número de hijos: 3

MAMOGRAFÍA DIGITAL BILATERAL CRÁNEO-CAUDAL Y MEDIO LATERAL OBLÍCUAS
Mamas con prótesis de ubicación retro pectoral.
Las mamas están compuestas por sectores dispersos de densidad fibroglandular (mamas tipo b).
En ambas mamas impresionan algunas pequeñas imágenes nodulares ovaladas, isodensas, circunscritas, que miden entre 4 y 8 mm de diámetro mayor.
Los implantes se presentan íntegros, sin deformaciones ni desplazamientos.
No se evidencian calcificaciones sospechosas.
Se visualizan calcificaciones puntiformes aisladas en ambas mamas.
Imágenes nodulares con caracteres ganglionares en ambas regiones pectoaxilares.
Sin cambios significativos con respecto a mamografía anterior de fecha 08-02-21.
CONCLUSIÓN:
-   MAMAS CON PROTESIS.
-   IMÁGENES NODULARES DE NATURALEZA A DETERMINAR EN AMBAS MAMAS.
-   CALCIFICACIONES CON CARACTERES BENIGNOS EN AMBAS MAMAS.
-  BI-RADS 0 (Según la ACR).
RECOMENDACIONES:
- SUERIMOS ECOGRAFÍA MAMARIA PARA POSTERIOR RECATEGORIZACIÓN.